Edad: 40 años
Motivo del estudio: Control
Historia familiar: No
Tratamiento hormonal: Mirena
FUM: hace 2 años
Número de hijos: 2
MAMOGRAFÍA DIGITALIZADA BILATERAL CRÁNEO-CAUDAL Y MEDIO LATERAL OBLÍCUAS
No se observan alteraciones cutáneas ni del pezón.
Las mamas se presentan heterogéneamente densas que podría ocultar algunos nódulos pequeños (ACR tipo c).
No se visualizan calcificaciones sospechosas de malignidad.
En la región pectoaxilar derecha impresiona estroma mamario escaso, compatible con mama supernumeraria Tipo IV (clasificación de Kajava).
Imágenes nodulares con caracteres ganglionares en ambas regiones pectoaxilares.
No se cuenta con estudios previos para informe comparativo.
CONCLUSIÓN Y VALORACIÓN:
- Mamas con áreas densas.
- Imagen sugerente de mama axilar derecha.
- BI-RADS ® 1 (según la ACR).
RECOMENDACIONES:
- Se sugiere correlación con ecografía mamaria debido al patrón mamográfico.